Edad: 56 años
Motivo del estudio: Control
Antecedentes familiares: No
Tratamiento hormonal: No
FUM: hace 16 años
Hijos: 1

MAMOGRAFÍA DIGITALIZADA BILATERAL CRÁNEO-CAUDAL Y MEDIO LATERAL OBLÍCUAS
No se observan alteraciones cutáneas ni del pezón.
Las mamas están compuestas por sectores dispersos de densidad fibroglandular (ACR tipo b).
Se evidencian calcificaciones vasculares incipientes y puntiformes aisladas en ambas mamas.
No se visualizan calcificaciones sospechosas de malignidad.
Las regiones pectoaxilares abarcadas se presentan libres
Sin cambios significativos con respecto a mamografía anterior.
Ecografía mamaria previa informa mamas ecográficamente normales.
CONCLUSIÓN Y VALORACIÓN:
- Calcificaciones con caracteres benignos en ambas mamas.
- BI-RADS ® 2 (según la ACR).
RECOMENDACIONES:
- Se sugiere control anual.